Edad: 48 años
Motivo: Paciente refiere cirugía de mama derecha por nódulo, se observa cicatriz
Antecedentes familiares: No
Terapia hormonal: No
FUM: hace 10 años
Número de hijos: 2

MAMOGRAFÍA DIGITAL BILATERAL CRÁNEO-CAUDAL Y MEDIO LATERAL OBLÍCUAS
Las mamas se presentan heterogéneamente densas que podría ocultar algunos nódulos pequeños (mamas tipo c).
En el CSE de la mama derecha, se observa retracción cutánea con ligera distorsión de la arquitectura parenquimatosa, a correlacionar con antecedente quirúrgico.
En ambas mamas impresionan varias imágenes nodulares ovaladas, isodensas, algunas circunscritas y con calcificaciones groseras asociadas, y otras de márgenes oscurecidos, las de mejor delimitación y mayor tamaño se ubican, una en la unión de cuadrantes externos, plano anterior de la mama izquierda, de 9 mm de diámetro mayor y otra en la unión de cuadrantes externos, plano medio de la mama derecha, de 10 mm de diámetro mayor, ya visualizadas en mamografía anterior.
Se evidencian calcificaciones anulares y puntiformes aisladas en ambas mamas.
No se observan calcificaciones sospechosas de malignidad.
Imágenes nodulares con caracteres ganglionares, en ambas regiones pectoaxilares.
CONCLUSIÓN:
-   Mamas con áreas densas.
- Área de distorsión parenquimatosa en mama derecha, en probable relación a cambios posquirúrgicos.
- Imágenes nodulares en ambas mamas, las cuales, según última ecografía mamaria con la que contamos, corresponderían a dos nódulos sólidos, uno en cada mama, ya conocidos y sin cambios, el del lado derecho ya biopsiado y quistes simples en la mama izquierda.
- Calcificaciones con caracteres benignos en ambas mamas.
- En confrontación mamográfica y ecográfica, corresponde a BI-RADS ® 2 (según la ACR).
RECOMENDACIONES:
- Se sugiere correlación con ecografía mamaria actualizada y control mamográfico anual.